Edad: 52 años
Motivo: Control
Antecedentes familiares: Hermana(s)
Tratamiento hormonal: No
Última menstruación: este mes
Hijos: 3

MAMOGRAFÍA DIGITALIZADA BILATERAL CRÁNEO-CAUDAL Y MEDIO LATERAL OBLÍCUAS
No se observan alteraciones cutáneas ni del pezón.
Las mamas se presentan heterogéneamente densas que podría ocultar algunos nódulos pequeños (ACR tipo c).
En ambas mamas impresionan algunas opacidades nodulares ovaladas, isodensas y de márgenes oscurecidos, que miden entre 4 y 6 mm de diámetro mayor, ya delimitadas en mamografía anterior.
Se evidencian calcificaciones redondeadas aisladas en ambas mamas.
No se visualizan calcificaciones sospechosas de malignidad.
Imágenes nodulares con caracteres ganglionares, en la región pectoaxilar izquierda.
CONCLUSIÓN Y VALORACIÓN:
- Mamas con áreas densas.
- Opacidades nodulares en ambas mamas, las cuales, según ecografía mamaria con la que contamos, corresponderían a formaciones quísticas simples.
- Calcificaciones con caracteres benignos en ambas mamas.
- En confrontación mamográfico y ecográfica, corresponde a BI-RADS ® 2 (según la ACR).
RECOMENDACIONES:
- Se sugiere control mamográfico y ecográfico anual.